Edad: 44 años
Motivo del estudio: Primer control mamográfico
Historia familiar: No
Tratamiento hormonal: No
Última menstruación: este mes
Número de hijos: 1
MAMOGRAFÍA DIGITALIZADA BILATERAL CRÁNEO-CAUDAL Y MEDIO LATERAL OBLÍCUAS
No se observan alteraciones cutáneas ni del pezón.
Las mamas están compuestas por sectores dispersos de densidad fibroglandular, observándose mayor confluencia estromal en ambas regiones retroareolares (ACR tipo b).
En el CSE, plano posterior de la mama izquierda, impresiona un área de asimetría focal, la cual podría corresponder a una superposición estromal, y requerirá de evaluación complementaria.
No se visualizan calcificaciones sospechosas de malignidad.
Imágenes nodulares con caracteres ganglionares, en ambas regiones pectoaxilares.
No se cuenta con estudios previos para informe comparativo.
CONCLUSIÓN Y VALORACIÓN:
- Área de asimetría focal en mama izquierda.
- BI-RADS ® 0 (según la ACR).
RECOMENDACIONES:
- Se sugiere correlación con ecografía mamaria para posterior recategorización.